Edad: 47 años
Motivo del estudio: Primer control mamográfico
Historia familiar: No
Terapia hormonal: No
FUM: este mes
Hijos: 2

MAMOGRAFÍA DIGITALIZADA BILATERAL CRÁNEO-CAUDAL Y MEDIO LATERAL OBLÍCUAS
NO SE OBSERVAN ALTERACIONES CUTÁNEAS NI DEL PEZÓN.
LAS MAMAS SE PRESENTAN HETEROGÉNEAMENTE DENSAS QUE PODRÍA OCULTAR ALGUNOS NÓDULOS PEQUEÑOS (MAMAS TIPO C).
EN AMBAS MAMAS IMPRESIONAN ALGUNAS OPACIDADES NODULARES OVALADAS, ISODENSAS Y DE MÁRGENES OSCURECIDOS, QUE MIDEN ENTRE 3 Y 8 MM DE DIÁMETRO MAYOR.
EN LA REGIÓN PECTOAXILAR DERECHA, IMPRESIONA UN ÁREA DE ASIMETRÍA, LA CUAL REQUERIRÁ DE EVALUACIÓN COMPLEMENTARIA.
NO SE OBSERVAN CALCIFICACIONES SOSPECHOSAS.
SE VISUALIZAN CALCIFICACIONES AISLADAS CON CARACTERES DE BENIGNIDAD EN AMBAS MAMAS.
LAS REGIONES PECTOAXILARES ABARCADAS SE PRESENTAN LIBRES.
CONCLUSIÓN:
- MAMAS CON ÁREAS DENSAS.
- OPACIDADES NODULARES DE NATURALEZA A DETERMINAR EN AMBAS MAMAS.
- ÁREA DE ASIMETRÍA EN LA MAMA DERECHA.
- CALCIFICACIONES CON CARACTERES BENIGNOS EN AMBAS MAMAS.
- BI-RADS 0 (Según la ACR). Requerirá de estudio complementario.
RECOMENDACIONES:
- SE SUGIERE ECOGRAFÍA MAMARIA PARA POSTERIOR RECATEGORIZACIÓN.